EDAD: 42 años
MOTIVO DEL ESTUDIO: Prótesis mamaria bilateral - Control
ANTECEDENTES FAMILIARES: Tía(s)
TRATAMIENTO HORMONAL: No
FUM: hace 1 año
HIJOS: 0

MAMOGRAFÍA DIGITAL BILATERAL CRÁNEO-CAUDAL Y MEDIO LATERAL OBLÍCUAS
Mamas con prótesis de ubicación retroglandular.
Las mamas son heterogéneamente densas, que podrían ocultar algunos nódulos pequeños (mamas tipo c).
Los implantes se presentan íntegros sin deformaciones ni desplazamientos.
No se observan calcificaciones sospechosas.
Se visualizan calcificaciones puntiformes aisladas en ambas mamas.
Imágenes nodulares visualizados parcialmente, con caracteres ganglionares, en la región pectoaxilar derecha.
Sin cambios significativos con respecto a mamografía anterior de fecha 20-01-20.
CONCLUSIÓN:
-   MAMAS CON PROTESIS.
-   MAMAS CON ÁREAS DENSAS.
-   CALCIFICACIONES CON CARACTERES BENIGNOS EN AMBAS MAMAS.
-  BI-RADS 2 (Según la ACR).
RECOMENDACIONES:
- SUERIMOS CORRELACIÓN CON ECOGRAFÍA MAMARIA Y CONTROLES HABITUALES.